EDAD: 47 años
MOTIVO DEL ESTUDIO: Cirugía de mama izquierda por nódulos
ANTECEDENTES FAMILIARES: No
TERAPIA HORMONAL: No
ÚLTIMA MENSTRUACIÓN: hace 4 años
NÚMERO DE HIJOS: 1

MAMOGRAFÍA DIGITALIZADA BILATERAL CRÁNEO-CAUDAL Y MEDIO LATERAL OBLÍCUAS
Las mamas se presentan heterogéneamente densas que podría ocultar algunos nódulos pequeños (ACR tipo c).
En ambas mamas impresionan algunas áreas de asimetrías, de aspecto nodular, las cuales requerirán de evaluación complementaria.
Se evidencian calcificaciones puntiformes aisladas en ambas mamas.
No se visualizan calcificaciones sospechosas de malignidad.
Imágenes nodulares con caracteres ganglionares en ambas regiones pectoaxilares.
No se cuenta con estudios previos para informe comparativo.
CONCLUSIÓN Y VALORACIÓN:
- Mamas con áreas densas.
- Asimetrías nodulares en ambas mamas.
- Calcificaciones con caracteres benignos en ambas mamas.
- BI-RADS ® 0 (según la ACR).
RECOMENDACIONES:
- Se sugiere correlación con ecografía mamaria para posterior recategorización.